Edad: 54 años
Indicación: Control
Antecedentes familiares: No
Terapia hormonal: No
Última menstruación: hace 8 años
Hijos: 3

MAMOGRAFÍA DIGITAL BILATERAL CRÁNEO-CAUDAL Y MEDIO LATERAL OBLÍCUAS
NO SE OBSERVAN ALTERACIONES CUTÁNEAS NI DEL MAMELÓN.-
LAS MAMAS SE PRESENTAN HETEROGÉNEAMENTE DENSAS QUE PODRÍA OCULTAR ALGUNOS NÓDULOS PEQUEÑOS (MAMAS TIPO C).-
NO SE OBSERVAN  CALCIFICACIONES SOSPECHOSAS.-
SE VISUALIZAN CALCIFICACIONES PUNTIFORMES AISLADAS EN AMBAS MAMAS.-
EN LA REGIÓN PECTOAXILAR DERECHA IMPRESIONA ESTROMA MAMARIO ESCASO, COMPATIBLE CON MAMA AXILAR.-
IMÁGENES NODULARES CON CARACTERES GANGLIONARES EN AMBAS REGIONES PECTOAXILARES.-
CONCLUSIÓN:
- MAMAS CON ÁREAS DENSAS.-
- CALCIFICACIONES CON CARACTERES BENIGNOS EN AMBAS MAMAS.-
- IMAGEN SUGERENTE DE MAMA AXILAR DERECHA.-
- BI-RADS 2 (Según la ACR).-
RECOMENDACIONES:
- SE SUGIERE ECOGRAFÍA MAMARIA DEBIDO AL PATRÓN MAMOGRÁFICO.-